Edad: 45 años
Motivo del estudio: Control
Antecedentes familiares: No
Terapia hormonal: No
FUM: hace 10 años
Hijos: 2

MAMOGRAFÍA DIGITALIZADA BILATERAL CRÁNEO-CAUDAL Y MEDIO LATERAL OBLÍCUAS
No se observan alteraciones cutáneas ni del pezón.
Las mamas se presentan heterogéneamente densas en ambas regiones retroareolares, que podría ocultar algunos nódulos pequeños, el resto de las dos mamas se compone de sectores dispersos de densidad fibroglandular (mamas tipo c).
No se observan calcificaciones sospechosas.
Imágenes nodulares con caracteres ganglionares en ambas regiones pectoaxilares, el del lado derecho parcialmente visualizado.
Sin cambios significativos con respecto a mamografía anterior.
Ecografía mamaria realizada en la fecha de hoy informa mamas normales.
CONCLUSIÓN:
- Mamas con áreas densas.
- Bi-rads 1 (según la ACR).
RECOMENDACIONES:
- Se sugiere control anual.